Edad: 55 años
Motivo: Control
Historia familiar: No
Tratamiento hormonal: No
Última menstruación: hace 7 años
Número de hijos: 9
MAMOGRAFÍA DIGITAL BILATERAL CRÁNEO-CAUDAL Y MEDIO LATERAL OBLÍCUAS
NO SE OBSERVAN ALTERACIONES CUTÁNEAS NI DEL MAMELÓN.
LAS MAMAS ESTÁN COMPUESTAS POR SECTORES DISPERSOS DE DENSIDAD FIBROGLANDULAR (MAMAS TIPO B).
NO SE OBSERVAN CALCIFICACIONES SOSPECHOSAS.
SE VISUALIZAN CALCIFICACIONES VASCULARES INCIPIENTES EN AMBAS MAMAS.
IMAGEN NODULAR CON CARÁCTER GANGLIONAR, DE ASPECTO HABITUAL, EN LA REGIÓN PECTOAXILAR DERECHA.
CONCLUSIÓN:
- CALCIFICACIONES CON CARACTERES BENIGNOS EN AMBAS MAMAS.
- BI-RADS 2 (Según la ACR).
RECOMENDACIONES:
- SE SUGIERE CONTROL ANUAL.